Edad: 51 años
Motivo del estudio: Mastalgia izquierda – Primer control mamográfico
Antecedentes familiares: No
Terapia hormonal: No
Última menstruación: el mes pasado
Hijos: 8
MAMOGRAFÍA DIGITAL BILATERAL CRÁNEO-CAUDAL Y MEDIO LATERAL OBLÍCUAS
NO SE OBSERVAN ALTERACIONES CUTÁNEAS NI DEL MAMELÓN.
LAS MAMAS ESTÁN COMPUESTAS POR SECTORES DISPERSOS DE DENSIDAD FIBROGLANDULAR (TIPO B).
NO SE OBSERVAN CALCIFICACIONES SOSPECHOSAS.
SE VISUALIZAN CALCIFICACIONES VASCULARES INCIPIENTES EN AMBAS MAMAS.
LAS REGIONES PECTOAXILARES ABARCADAS SE PRESENTAN LIBRES.
CONCLUSIÓN:
- CALCIFICACIONES CON CARACTERES BENIGNOS EN AMBAS MAMAS.
- BI-RADS 2 (Según la ACR).
RECOMENDACIONES:
- SE SUGIERE CONTROL MAMOGRÁFICO ANUAL.